EDAD: 62 años
MOTIVO DEL ESTUDIO: Mastalgia bilateral
HISTORIA FAMILIAR: No
TERAPIA HORMONAL: No
ÚLTIMA MENSTRUACIÓN: hace 4 años
NÚMERO DE HIJOS: 10

MAMOGRAFÍA DIGITALIZADA BILATERAL CRÁNEO-CAUDAL Y MEDIO LATERAL OBLÍCUAS
No se observan alteraciones cutáneas ni del pezón.
Las mamas están compuestas por tejido adiposo casi en su totalidad (mamas tipo a).
En ambas mamas se visualizan al menos cuatro imágenes nodulares, dos de cada lado, ovaladas, isodensas, circunscritas, que miden en promedio 4 mm de diámetro mayor, con caracteres de ganglios linfáticos intramamarios.
No se observan calcificaciones sospechosas.
Se evidencian calcificaciones vasculares en ambas mamas y una calcificación anular en la mama derecha.
Imágenes nodulares con caracteres ganglionares en ambas regiones pectoaxilares.
CONCLUSIÓN:
- Imágenes nodulares con caracteres de GLI en ambas mamas.
- Calcificaciones con caracteres benignos en ambas mamas.
- Bi-rads 2 (según la ACR).
RECOMENDACIONES:
- Se sugiere control mamográfico anual.